Edad: 45 años
Motivo del estudio: Primer control mamográfico
Antecedentes familiares: No
Tratamiento hormonal: No
Última menstruación: este mes
Hijos: 3

MAMOGRAFÍA DIGITALIZADA BILATERAL CRÁNEO-CAUDAL Y MEDIO LATERAL OBLÍCUAS
No se observan alteraciones cutáneas ni del pezón.
Las mamas se presentan heterogéneamente densas y con patrón micronodular (tipo c).
No se observan calcificaciones sospechosas.
Se evidencian calcificaciones puntiformes aisladas en ambas mamas.
Imágenes nodulares con caracteres ganglionares en ambas regiones pectoaxilares.
Impresiona mama axilar izquierda.
CONCLUSIÓN:
- Mamas con áreas densas y con patrón micronodular.
- Calcificaciones con caracteres benignos en ambas mamas.
- Imagen sugerente de mama axilar izquierda.
- Bi-rads 2 (según la ACR).
RECOMENDACIONES:
- Se sugiere correlación con ecografía mamaria debido al patrón mamográfico.